Edad: 47 años
Motivo: Control
Antecedentes familiares: No
Terapia hormonal: No
Última menstruación: el mes pasado
Hijos: 2
MAMOGRAFÍA DIGITALIZADA BILATERAL CRÁNEO-CAUDAL Y MEDIO LATERAL OBLÍCUAS
No se observan alteraciones cutáneas ni del pezón.
Las mamas están compuestas por sectores dispersos de densidad fibroglandular (ACR tipo b).
Se evidencian calcificaciones puntiformes aisladas en ambas mamas y una calcificación anular en la mama izquierda.
No se visualizan calcificaciones sospechosas de malignidad.
Imágenes nodulares con caracteres ganglionares, en ambas regiones pectoaxilares.
Sin cambios significativos con respecto a mamografía anterior.
IMPRESIÓN DIAGNÓSTICA Y VALORACIÓN:
- Calcificaciones con caracteres benignos en ambas mamas.
- BI-RADS ® 2 (según la ACR).
RECOMENDACIONES:
- Se sugiere correlación con ecografía mamaria y control mamográfico anual.